Edad: 56 años
Motivo del estudio: Control
Historia familiar: No
Tratamiento hormonal: No
FUM: hace 9 años
Hijos: 3

MAMOGRAFÍA DIGITAL BILATERAL CRÁNEO-CAUDAL Y MEDIO LATERAL OBLÍCUAS
NO SE OBSERVAN ALTERACIONES CUTÁNEAS NI DEL MAMELÓN.
LAS MAMAS ESTÁN COMPUESTAS POR SECTORES DISPERSOS DE DENSIDAD FIBROGLANDULAR (TIPO B).
EN LA REGIÓN RETROAREOLAR DE LA MAMA IZQUIERDA, SE VISUALIZAN ALGUNAS IMÁGENES DENSAS, TUBULARES, QUE CONVERGEN HACIA EL PEZÓN (¿ECTASIAS DUCTALES?).
NO SE OBSERVAN CALCIFICACIONES SOSPECHOSAS.
SE EVIDENCIAN CALCIFICACIONES PUNTIFORMES AISLADAS EN AMBAS MAMAS.
IMÁGENES NODULARES CON CARACTERES GANGLIONARES EN AMBAS REGIONES PECTOAXILARES.
CONCLUSIÓN:
- IMÁGENES DENSAS EN MAMA IZQUIERDA SUGERENTES DE DILATACIONES DUCTALES.
- CALCIFICACIONES CON CARACTERES BENIGNOS EN AMBAS MAMAS.
- BI-RADS 0 (Según la ACR). Requerirá de estudio complementario.
RECOMENDACIONES:
- SE SUGIERE CORRELACIÓN CON ECOGRAFÍA MAMARIA PARA POSTERIOR RECATEGORIZACIÓN.